Edad: 51 años
Motivo del estudio: Control
Historia familiar: No
Tratamiento hormonal: No
Última menstruación: hace 2 años
Número de hijos: 3
MAMOGRAFÍA DIGITALIZADA BILATERAL CRÁNEO-CAUDAL Y MEDIO LATERAL OBLÍCUAS
No se observan alteraciones cutáneas ni del pezón.
Las mamas se presentan heterogéneamente densas en ambas regiones retroareolares, que podría ocultar algunos nódulos pequeños, el resto de las dos mamas se compone de sectores dispersos de densidad fibroglandular (ACR tipo c).
En la incidencia MLO, región superior, plano posterior de la mama izquierda, impresiona un área de asimetría, la cual podría corresponder a una superposición estromal y requerirá de evaluación complementaria.
Se evidencian calcificaciones puntiformes aisladas en ambas mamas y redondeadas en la mama derecha.
No se visualizan calcificaciones sospechosas de malignidad.
Imágenes nodulares con caracteres ganglionares en la región pectoaxilar derecha.
No se cuenta con estudios previos para informe comparativo.
CONCLUSIÓN Y VALORACIÓN:
- Mamas con áreas densas.
- Área de asimetría en mama izquierda.
- Calcificaciones con caracteres benignos en ambas mamas.
- BI-RADS ® 0 (según la ACR).
RECOMENDACIONES:
- Se sugiere correlación con ecografía mamaria para posterior recategorización.